Edad: 48 años
Motivo: Mastodinia
Antecedentes familiares: No
Tratamiento hormonal: ACO
Última menstruación: hace 21 años
Número de hijos: 2

MAMOGRAFÍA DIGITALIZADA BILATERAL CRÁNEO-CAUDAL Y MEDIO LATERAL OBLÍCUAS
No se observan alteraciones cutáneas ni del pezón.
Las mamas están compuestas por tejido adiposo casi en su totalidad (ACR tipo a).
Se evidencian calcificaciones redondeadas aisladas en la mama derecha.
No se visualizan calcificaciones sospechosas de malignidad.
Las regiones pectoaxilares abarcadas se presentan libres.
No se cuenta con estudios previos para informe comparativo.
CONCLUSIÓN Y VALORACIÓN:
- Calcificaciones con caracteres benignos en la mama derecha.
- BI-RADS ® 2 (según la ACR).
RECOMENDACIONES:
- Se sugiere control mamográfico anual.